Edad: 70 años
Indicación: Control
Antecedentes familiares: No
Tratamiento hormonal: No
Última menstruación: hace 20 años
Número de hijos: 10

MAMOGRAFÍA DIGITAL BILATERAL CRÁNEO-CAUDAL Y MEDIO LATERAL OBLÍCUAS
NO SE OBSERVAN ALTERACIONES CUTÁNEAS NI DEL MAMELÓN.
LAS MAMAS ESTÁN COMPUESTAS POR SECTORES DISPERSOS DE DENSIDAD FIBROGLANDULAR (MAMAS TIPO B).
EN EL CSE, PLANO POSTERIOR DE LA MAMA DERECHA, SE VISUALIZA UN ÁREA DE ASIMETRÍA FOCAL, LA CUAL PODRÍA CORRESPONDER A UNA SUPERPOSICIÓN ESTROMAL.
NO SE OBSERVAN CALCIFICACIONES SOSPECHOSAS.
SE EVIDENCIAN CALCIFICACIONES PUNTIFORMES AISLADAS EN AMBAS MAMAS.
IMÁGENES NODULARES CON CARACTERES GANGLIONARES EN AMBAS REGIONES PECTOAXILARES, LA DEL LADO DERECHO PARCIALMENTE VISUALIZADA.
EN ESTUDIO ACTUAL NO DELIMITAMOS IMAGEN NODULAR EN MAMA DERECHA, DESCRITA EN MAMOGRAFÍA ANTERIOR DE FECHA 25-08-21.
ECOGRAFÍA MAMARIA REALIZADA EL 31-08-21 INFORMA ESTUDIO SIN ALTERACIONES PATOLÓGICAS.
CONCLUSIÓN:
- ÁREA DE ASIMETRÍA FOCAL SIN TRADUCCIÓN ECOGRÁFICA.
- CALCIFICACIONES CON CARACTERES BENIGNOS EN AMBAS MAMAS.
- BI-RADS 2 (Según la ACR).
RECOMENDACIONES:
- SE SUGIERE CONTROL MAMOGRÁFICO ANUAL.